Edad: 43 años
Motivo del estudio: Cirugía de ambas mamas por nódulos
Antecedentes familiares: Madre
Terapia hormonal: No
Última menstruación: el mes pasado
Hijos: 1

MAMOGRAFÍA DIGITALIZADA BILATERAL CRÁNEO-CAUDAL Y MEDIO LATERAL OBLÍCUAS
Las mamas son muy densas, lo que disminuye la sensibilidad mamográfica (ACR tipo d).
En ambas mamas impresionan algunas opacidades nodulares ovaladas, isodensas y de márgenes oscurecidos, que miden entre 6 y 10 mm de diámetro mayor, ya descritas en mamografías anteriores.
Se evidencian calcificaciones puntiformes aisladas en ambas mamas.
No se observan calcificaciones sospechosas de malignidad.
Imagen nodular con carácter ganglionar, en la región pectoaxilar derecha.
CONCLUSIÓN Y VALORACIÓN:
- Mamas densas.
- Opacidades nodulares de naturaleza a determinar en ambas mamas.
- Calcificaciones con caracteres benignos en ambas mamas.
- BI-RADS ® 0 (según la ACR). Requerirá de imágenes adicionales.
RECOMENDACIONES:
- Se sugiere correlación con ecografía mamaria para posterior recategorización